Edad: 43 años
Indicación: Paciente refiere cirugía conservadora de mama izquierda por Cancer hace 8 años
Antecedentes familiares: No
Terapia hormonal: No
Última menstruación: el mes pasado
Hijos: 2

MAMOGRAFÍA DIGITAL BILATERAL CRÁNEO-CAUDAL Y MEDIO LATERAL OBLÍCUAS MÁS TÉCNICA DE EKLUND EN INCIDENCIAS CC
Mamas con prótesis de ubicación retropectoral.
Las mamas se presentan heterogéneamente densas que podría ocultar algunos nódulos pequeños (ACR   tipo c).
Los implantes se presentan íntegros, sin deformaciones ni desplazamientos.
No se visualizan calcificaciones sospechosas de malignidad.
Se evidencia una calcificación redondeada aislada en la región retroareolar de la mama izquierda.
Imágenes nodulares con caracteres ganglionares en ambas regiones pectoaxilares, algunos parcialmente visualizados.
En última ecografía mamaria con que se cuenta, se describe formación nodular sólida en mama izquierda, la cual no es delimitada en mamografía actual.
IMPRESIÓN DIAGNÓSTICA Y VALORACIÓN:
- Mamas con prótesis de ubicación retropectoral, cuyas cápsulas impresionan íntegras.
- Mamas con áreas densas.
- Calcificación con carácter benigno en la mama izquierda.
- BI-RADS ® 2 (según la ACR).
RECOMENDACIONES:
- Se sugiere correlación con ecografía mamaria actualizada debido al patrón mamográfico y al antecedente de la paciente y control mamográfico anual.